Edad: 65 años
Motivo del estudio: Control
Antecedentes familiares: Hermana(s)
Terapia hormonal: No
FUM: hace 20 años
Hijos: 4
MAMOGRAFÍA DIGITALIZADA BILATERAL CRÁNEO-CAUDAL Y MEDIO LATERAL OBLÍCUAS
NO SE OBSERVAN ALTERACIONES CUTÁNEAS NI DEL PEZÓN.
LAS MAMAS ESTÁN COMPUESTAS POR SECTORES DISPERSOS DE DENSIDAD FIBROGLANDULAR (MAMAS TIPO B).
NO SE OBSERVAN CALCIFICACIONES SOSPECHOSAS.
SE VISUALIZAN CALCIFICACIONES VASCULARES INCIPIENTES Y REDONDEADAS AISLADAS EN AMBAS MAMAS.
IMÁGENES NODULARES CON CARACTERES GANGLIONARES EN AMBAS REGIONES PECTOAXILARES.
SIN CAMBIOS SIGNIFICATIVOS CON RESPECTO A MAMOGRAFÍA ANTERIOR.
ECOGRAFÍAS MAMARIAS PREVIAS INFORMAN ESTUDIO DENTRO DE LOS PARÁMETROS NORMALES.
CONCLUSIÓN:
- CALCIFICACIONES CON CARACTERES BENIGNOS EN AMBAS MAMAS.
- BI-RADS 2 (Según la ACR).
RECOMENDACIONES:
- SE SUGIERE CONTROL MAMOGRÁFICO ANUAL.